Edad: 57 años
Indicación: Control
Antecedentes familiares: No
Terapia hormonal: Si
FUM: hace 7 años
Hijos: 3

MAMOGRAFÍA DIGITAL BILATERAL CRÁNEO-CAUDAL Y MEDIO LATERAL OBLÍCUAS
NO SE OBSERVAN ALTERACIONES CUTÁNEAS NI DEL PEZÓN.
LAS MAMAS ESTÁN COMPUESTAS POR SECTORES DISPERSOS DE DENSIDAD FIBROGLANDULAR, OBSERVÁNDOSE MAYOR CONFLUENCIA ESTROMAL EN AMBAS REGIONES RETROAREOLARES (TIPO B).
NO SE OBSERVAN CALCIFICACIONES SOSPECHOSAS.
SE VISUALIZAN CALCIFICACIONES VASCULARES INCIPIENTES Y PUNTIFORMES AISLADAS EN AMBAS MAMAS.
IMAGEN NODULAR CON CARÁCTER GANGLIONAR EN LA REGIÓN PECTOAXILAR DERECHA.
SIN CAMBIOS SIGNIFICATIVOS CON RESPECTO A MAMOGRAFÍA ANTERIOR.
CONCLUSIÓN:
- CALCIFICACIONES CON CARACTERES BENIGNOS EN AMBAS MAMAS.
- BI-RADS 2 (Según la ACR).
RECOMENDACIONES:
- SE SUGIERE CONTROL MAMOGRÁFICO ANULA.